EDAD: 70 años
INDICACIÓN: Control
ANTECEDENTES FAMILIARES: No
TRATAMIENTO HORMONAL: No
FUM: hace 25 años
HIJOS: 3

MAMOGRAFÍA DIGITAL BILATERAL CRÁNEO-CAUDAL Y MEDIO LATERAL OBLÍCUAS
NO SE OBSERVAN ALTERACIONES CUTÁNEAS NI DEL MAMELÓN.
LAS MAMAS SE PRESENTAN HETEROGÉNEAMENTE DENSAS QUE PODRÍAN OCULTAR ALGUNOS NÓDULOS PEQUEÑOS (MAMAS TIPO C).
NO SE OBSERVAN CALCIFICACIONES SOSPECHOSAS.
SE VISUALIZAN CALCIFICACIONES PUNTIFORMES AISLADAS EN AMBAS MAMAS.
LAS REGIONES PECTOAXILARES ABARCADAS SE PRESENTAN LIBRES.
SIN CAMBIOS SIGNIFICATIVOS CON RESPECTO A MAMOGRAFÍA ANTERIOR REALIZADA EN FECHA 06-01-17.
CONCLUSIÓN:
- MAMAS CON ÁREAS DENSAS.
- CALCIFICACIONES CON CARACTERES BENIGNOS EN AMBAS MAMAS.
- BI-RADS 2 (Según la ACR).
RECOMENDACIONES:
- SE SUGIERE CORRELACIÓN CON ECOGRAFÍA MAMARIA DEBIDO AL PATRÓN MAMOGRÁFICO.